Edad: 56 años
Motivo: Control
Historia familiar: No
Terapia hormonal: No
Última menstruación: hace 17 años
Hijos: 4
MAMOGRAFÍA DIGITALIZADA BILATERAL CRÁNEO-CAUDAL Y MEDIO LATERAL OBLÍCUAS
No se observan alteraciones cutáneas. Impresiona pezón umbilicado izquierdo.
Las mamas están compuestas por sectores dispersos de densidad fibroglandular (ACR tipo b).
Se evidencian calcificaciones puntiformes aisladas en ambas mamas.
No se visualizan calcificaciones sospechosas de malignidad.
Imágenes nodulares con caracteres ganglionares en la región pectoaxilar derecha.
No se cuenta con estudios previos para informe comparativo.
CONCLUSIÓN:
- Calcificaciones con caracteres benignos en ambas mamas.
- BI-RADS ® 2 (según la ACR).
RECOMENDACIONES:
- Se sugiere control anual.